EDAD: 39 años
MOTIVO DEL ESTUDIO: Control
ANTECEDENTES FAMILIARES: No
TRATAMIENTO HORMONAL: No
ÚLTIMA MENSTRUACIÓN: este mes
NÚMERO DE HIJOS: 0
MAMOGRAFÍA DIGITAL BILATERAL CRÁNEO-CAUDAL Y MEDIO LATERAL OBLÍCUAS
NO SE OBSERVAN ALTERACIONES CUTÁNEAS.
LAS MAMAS SON MUY DENSAS, LO QUE DISMINUYE LA SENSIBILIDAD MAMOGRÁFICA (MAMAS TIPO D).
NO SE OBSERVAN CALCIFICACIONES SOSPECHOSAS.
SE VISUALIZAN CALCIFICACIONES PUNTIFORMES AISLADAS EN AMBAS MAMAS.
IMÁGENES NODULARES VISUALIZADAS PARCIALMENTE, CON CARACTERES GANGLIONARES, EN AMBAS REGIONES PECTOAXILARES.
CONCLUSIÓN:
- MAMAS DENSAS.
- CALCIFICACIONES CON CARACTERES BENIGNOS EN AMBAS MAMAS.
- BI-RADS 2 (Según la ACR).
RECOMENDACIONES:
- SE SUGIERE ECOGRAFÍA MAMARIA DEBIDO AL PATRÓN MAMOGRÁFICO.